EDAD: 47 años
MOTIVO DEL ESTUDIO: Control
ANTECEDENTES FAMILIARES: No
TRATAMIENTO HORMONAL: No
FUM: este mes
HIJOS: 3

MAMOGRAFÍA DIGITALIZADA BILATERAL CRÁNEO-CAUDAL Y MEDIO LATERAL OBLÍCUAS
No se observan alteraciones cutáneas ni del pezón.
Las mamas se presentan heterogéneamente densas que podría ocultar algunos nódulos pequeños (ACR tipo c).
En la incidencia CC, región interna, plano medio de la mama izquierda, impresiona un área de asimetría, de aspecto nodular, no delimitada en mamografías anteriores y la cual requerirá de evaluación complementaria.
Se evidencian calcificaciones puntiformes aisladas en ambas mamas.
No se visualizan calcificaciones sospechosas de malignidad.
Imágenes nodulares visualizados parcialmente, con caracteres ganglionares, en ambas regiones pectoaxilares.
CONCLUSIÓN Y VALORACIÓN:
- Mamas con áreas densas.
- Asimetría nodular en mama izquierda.
- Calcificaciones con caracteres benignos en ambas mamas.
- BI-RADS ® 0 (según la ACR).
RECOMENDACIONES:
- Se sugiere correlación con ecografía mamaria para posterior recategorización.